Edad: 45 años
Indicación: Primer control mamográfico
Historia familiar: No
Terapia hormonal: No
Última menstruación: este mes
Hijos: 4
MAMOGRAFÍA DIGITAL BILATERAL CRÁNEO-CAUDAL Y MEDIO LATERAL OBLÍCUAS
NO SE OBSERVAN ALTERACIONES CUTÁNEAS NI DEL MAMELÓN.
LAS MAMAS ESTÁN COMPUESTAS POR SECTORES DISPERSOS DE DENSIDAD FIBROGLANDULAR (MAMAS TIPO B).
NO SE OBSERVAN CALCIFICACIONES SOSPECHOSAS.
SE VISUALIZAN CALCIFICACIONES PUNTIFORMES AISLADAS EN AMBAS MAMAS Y ANULARES EN LA MAMA DERECHA.
IMAGEN NODULAR VISUALIZADO PARCIALMENTE, CON CARÁCTER GANGLIONAR, EN LA REGIÓN PECTOAXILAR DERECHA.
CONCLUSIÓN:
- CALCIFICACIONES CON CARACTERES BENIGNOS EN AMBAS MAMAS.
- BI-RADS 2 (Según la ACR).
RECOMENDACIONES:
- SE SUGIERE CONTROL MAMOGRÁFICO ANUAL.